Edad: 49 años
Motivo del estudio: Control
Historia familiar: Tía(s)
Terapia hormonal: No
Última menstruación: hace 6 años
Hijos: 5
MAMOGRAFÍA DIGITAL BILATERAL CRÁNEO-CAUDAL Y MEDIO LATERAL OBLÍCUAS
NO SE OBSERVAN ALTERACIONES CUTÁNEAS NI DEL MAMELÓN.
LAS MAMAS ESTÁN COMPUESTAS POR TEJIDO ADIPOSO CASI EN SU TOTALIDAD (MAMAS TIPO A).
NO SE OBSERVAN CALCIFICACIONES SOSPECHOSAS.
LAS REGIONES PECTOAXILARES ABARCADAS SE PRESENTAN LIBRES.
CONCLUSIÓN:
- MAMOGRAFÍA DENTRO DE LOS PARÁMETROS NORMALES PARA LA EDAD DE LA PACIENTE.
- BI-RADS 1 (Según la ACR).
RECOMENDACIONES:
- SE SUGIERE CONTROL MAMOGRÁFICO ANUAL.